EDAD: 46 años
MOTIVO DEL ESTUDIO: Primer control mamográfico
HISTORIA FAMILIAR: No
TRATAMIENTO HORMONAL: No
ÚLTIMA MENSTRUACIÓN: este mes
NÚMERO DE HIJOS: 3

MAMOGRAFÍA DIGITAL BILATERAL CRÁNEO-CAUDAL Y MEDIO LATERAL OBLÍCUAS
NO SE OBSERVAN ALTERACIONES CUTÁNEAS NI DEL MAMELÓN.
LAS MAMAS SON MUY DENSAS, LO QUE DISMINUYE LA SENSIBILIDAD MAMOGRÁFICA (MAMAS TIPO D).
EN AMBAS MAMAS IMPRESIONAN ALGUNAS IMÁGENES NODULARES OVALADAS, ISODENSAS Y DE MÁRGENES OSCURECIDOS, QUE MIDEN ENTRE 3 Y 10 MM DE DIÁMETRO MAYOR, LAS CUALES REQUERIRÁN DE EVALUACIÓN ECOGRÁFICA COMPLEMENTARIA.
NO SE OBSERVAN CALCIFICACIONES SOSPECHOSAS.
SE EVIDENCIAN CALCIFICACIONES PUNTIFORMES AISLADAS EN AMBAS MAMAS.
EN LA REGIÓN PECTOAXILAR IZQUIERDA IMPRESIONA ESTROMA MAMARIO ESCASO, COMPATIBLE CON MAMA SUPERNUMERARIA TIPO IV (CALSIFICACIÓN DE KAJAVA)
IMÁGENES NODULARES CON CARACTERES GANGLIONARES EN AMBAS REGIONES PECTOAXILARES, ALGUNAS PARCIALMENTE VISUALIZADAS.
CONCLUSIÓN:
- MAMAS DENSAS.
- IMÁGENES NODULARES DE NATURALEZA A DETERMINAR EN AMBAS MAMAS.
- CALCIFICACIONES CON CARACTERES BENIGNOS EN AMBAS MAMAS.
- IMAGEN SUGERENTE DE MAMA AXILAR IZQUIERDA.
- BI-RADS 0 (Según la ACR). Requerirá de estudio complementario.
RECOMENDACIONES:
- SE SUGIERE ECOGRAFÍA MAMARIA PARA POSTERIOR RECATEGORIZACIÓN.